EDAD: 55 años
MOTIVO: Control
ANTECEDENTES FAMILIARES: Hermana(s)
TERAPIA HORMONAL: No
ÚLTIMA MENSTRUACIÓN: hace 5 años
HIJOS: 3
MAMOGRAFÍA DIGITALIZADA BILATERAL CRÁNEO-CAUDAL Y MEDIO LATERAL OBLÍCUAS
No se observan alteraciones cutáneas ni del pezón.
Las mamas están compuestas por sectores dispersos de densidad fibroglandular (ACR tipo b).
No se visualizan calcificaciones sospechosas de malignidad.
Se evidencian calcificaciones vasculares incipientes en ambas mamas.
Imágenes nodulares visualizados parcialmente, con caracteres ganglionares, en la región pectoaxilar derecha.
No se cuenta con estudios anteriores para informe comparativo.
CONCLUSIÓN Y VALORACIÓN:
- Calcificaciones con caracteres benignos en ambas mamas.
- BI-RADS ® 2 (según la ACR).
RECOMENDACIONES:
- Se sugiere control anual.